EDAD: 55 años
INDICACIÓN: Control
HISTORIA FAMILIAR: No
TRATAMIENTO HORMONAL: No
ÚLTIMA MENSTRUACIÓN: hace 4 años
NÚMERO DE HIJOS: 3
MAMOGRAFÍA DIGITALIZADA BILATERAL CRÁNEO-CAUDAL Y MEDIO LATERAL OBLÍCUAS
No se observan alteraciones cutáneas ni del pezón.
Las mamas están compuestas por sectores dispersos de densidad fibroglandular (ACR tipo b).
Se evidencian calcificaciones puntiformes aisladas en ambas mamas.
No se visualizan calcificaciones sospechosas de malignidad.
Imágenes nodulares con caracteres ganglionares, en ambas regiones pectoaxilares.
Impresiona una ligera disminución de la densidad mamaria en relación a mamografías anteriores.
CONCLUSIÓN Y VALORACIÓN:
- Calcificaciones con caracteres benignos en ambas mamas.
- BI-RADS ® 2 (según la ACR).
RECOMENDACIONES:
- Se sugiere control anual.